Edad: 63 años
Motivo: Primer control
Antecedentes familiares: Hermana(s)
Terapia hormonal: No
Última menstruación: hace 8 años
Hijos: 3
MAMOGRAFÍA DIGITAL BILATERAL CRÁNEO-CAUDAL Y MEDIO LATERAL OBLÍCUAS
NO SE OBSERVAN ALTERACIONES CUTÁNEAS.-
LAS MAMAS SE PRESENTAN HETEROGÉNEAMENTE DENSAS QUE PODRÍA OCULTAR ALGUNOS NÓDULOS PEQUEÑOS (MAMAS TIPO C).-
NO SE OBSERVAN  CALCIFICACIONES SOSPECHOSAS.-
SE VISUALIZAN CALCIFICACIONES VASCULARES EN AMBAS MAMAS.-
EN AMBAS REGIONES PECTOAXILARES IMPRESIONA ESTROMA MAMARIO, COMPATIBLE CON MAMA ECTÓPICA.-
IMÁGENES NODULARES CON CARACTERES GANGLIONARES EN AMBAS REGIONES PECTOAXILARES.-
CONCLUSIÓN:
- MAMAS CON ÁREAS DENSAS.-
- CALCIFICACIONES CON CARACTERES BENIGNOS EN AMBAS MAMAS.-
- IMAGEN SUGERENTE DE MAMA AXILAR BILATERAL.-
- BI-RADS 2 (Según la ACR).-
RECOMENDACIONES:
- SE SUGIERE CORRELACIÓN CON ECOGRAFÍA MAMARIA DEBIDO AL PATRÓN MAMOGRÁFICO.-